Edad: 39 años
Indicación: Paciente refiere biopsia de nódulo derecho en febrero de 2024
Antecedentes familiares: No
Tratamiento hormonal: ACO
FUM: hace 2 meses
Número de hijos: 1
MAMOGRAFÍA DIGITALIZADA BILATERAL CRÁNEO-CAUDAL Y MEDIO LATERAL OBLÍCUAS
No se observan alteraciones cutáneas ni del pezón.
Las mamas se presentan heterogéneamente densas que podría ocultar algunos nódulos pequeños (ACR tipo c).
En ambas mamas impresionan varias opacidades nodulares ovaladas, isodensas, algunas circunscritas y otras de márgenes oscurecidos, que miden entre 4 y 12 mm de diámetro mayor
No se visualizan calcificaciones sospechosas de malignidad.
Imágenes nodulares con caracteres ganglionares, en ambas regiones pectoaxilares.
No se cuenta con estudios previos para informe comparativo ni resultado de biopsia.
IMPRESIÓN DIAGNOSTICA Y VALORACIÓN:
- Mamas con áreas densas.
- Opacidades nodulares, de naturaleza a determinar, en ambas mamas.
- BI-RADS ® 0 (según la ACR).
RECOMENDACIONES:
- Se sugiere correlación con estudios anteriores o con ecografía mamaria para posterior recategorización.